Edad: 55 años
Indicación: Control
Historia familiar: Prima(s)
Tratamiento hormonal: No
Última menstruación: hace 5 años
Hijos: 2

MAMOGRAFÍA DIGITALIZADA BILATERAL CRÁNEO-CAUDAL Y MEDIO LATERAL OBLÍCUAS
No se observan alteraciones cutáneas ni del pezón.
Las mamas se presentan heterogéneamente densas, que podría ocultar algunos nódulos pequeños (ACR tipo c).
En ambas mamas impresionan áreas de asimetrías, de aspecto nodular, las cuales requerirán de evaluación complementaria.
No se visualizan calcificaciones sospechosas de malignidad.
Se evidencian calcificaciones redondeadas aisladas en ambas mamas.
Las regiones pectoaxilares abarcadas se presentan libres.
No se cuenta con estudios anteriores para informe comparativo.
CONCLUSIÓN Y VALORACIÓN:
- Mamas con áreas densas.
- Asimetrías nodulares en ambas mamas.
- Calcificaciones con caracteres benignos en ambas mamas.
- BI-RADS ® 0 (según la ACR).
RECOMENDACIONES:
- Se sugiere ecografía mamaria para posterior recategorización.